EDAD: 49 años
MOTIVO: Control
ANTECEDENTES FAMILIARES: No
TRATAMIENTO HORMONAL: No
FUM: hace 2 años
NÚMERO DE HIJOS: 2
MAMOGRAFÍA DIGITAL BILATERAL CRÁNEO-CAUDAL Y MEDIO LATERAL OBLÍCUAS
NO SE OBSERVAN ALTERACIONES CUTÁNEAS NI DEL MAMELÓN.
LAS MAMAS ESTÁN COMPUESTAS POR SECTORES DISPERSOS DE DENSIDAD FIBROGLANDULAR (MAMAS TIPO B).
NO SE OBSERVAN CALCIFICACIONES SOSPECHOSAS.
SE VISUALIZAN CALCIFICACIONES PUNTIFORMES AISLADAS EN AMBAS MAMAS.-
IMÁGENES NODULARES CON CARACTERES GANGLIONARES EN AMBAS REGIONES PECTOAXILARES, LA DEL LADO DERECHO PARCIALMENTE VISUALIZADA.
SIN CAMBIOS SIGNIFICATIVOS CON RESPECTO A MAMOGRAFÍA ANTERIOR REALIZADA EN FECHA 18-03-19 EN ESTE MISMO SERVICIO.
CONCLUSIÓN:
- CALCIFICACIONES CON CARACTERES BENIGNOS EN AMBAS MAMAS.
- BI-RADS 2 (Según la ACR).
RECOMENDACIONES:
- SE SUGIERE CONTROL ANUAL.